Edad: 70 años
Indicación: Control
Antecedentes familiares: No
Terapia hormonal: No
Última menstruación: hace 18 años
Hijos: 2

MAMOGRAFÍA DIGITALIZADA BILATERAL CRÁNEO-CAUDAL Y MEDIO LATERAL OBLÍCUAS
No se observan alteraciones cutáneas ni del pezón.
Las mamas se presentan heterogéneamente densas en ambas regiones retroareolares y cuadrantes superoexternos, que podrían ocultar algunos nódulos pequeños, el resto de las dos mamas se compone principalmente de tejido adiposo (mamas tipo c).
En ambas mamas impresionan algunas opacidades nodulares ovaladas, isodensas y de márgenes oscurecidos, que miden entre 3 y 6 mm de diámetro mayor.
En el CSE, plano medio de la mama derecha, se visualiza un área de asimetría focal, ya delimitada en mamografías anteriores y la cual no presenta cambios significativos.
No se observan calcificaciones sospechosas.
Se evidencian calcificaciones vasculares incipientes y redondeas aisladas en ambas mamas.
Imágenes nodulares con caracteres ganglionares en ambas regiones pectoaxilares.
CONCLUSIÓN:
- Mamas con áreas densas.
- Opacidades nodulares de naturaleza a determinar en ambas mamas.
- Área de asimetría focal en mama derecha.
- Calcificaciones con caracteres benignos en ambas mamas.
- Bi-rads 0 (según la ACR). Requerirá de evaluación complementaria.
RECOMENDACIONES:
- Se sugiere ecografía mamaria para posterior recategorización.